Edad: 74 años
Motivo: Control
Antecedentes familiares: No
Terapia hormonal: No
Última menstruación: hace 22 años
Hijos: 10
MAMOGRAFÍA DIGITALIZADA BILATERAL CRÁNEO-CAUDAL Y MEDIO LATERAL OBLÍCUAS
No se observan alteraciones cutáneas ni del pezón.
Las mamas están compuestas por tejido adiposo casi en su totalidad (ACR tipo a).
No se visualizan calcificaciones sospechosas.
Se evidencian calcificaciones vasculares en ambas mamas.
Imágenes nodulares con caracteres ganglionares en la región pectoaxilar izquierda.
Sin cambios significativos con respecto a mamografía anterior.
CONCLUSIÓN:
- Calcificaciones con caracteres benignos en ambas mamas.
- BI-RADS ® 2 (según la ACR).
RECOMENDACIONES:
- Se sugiere control mamográfico anual.